EDAD: 53 años
MOTIVO DEL ESTUDIO: Prótesis mamaria bilateral - Control
ANTECEDENTES FAMILIARES: No
TRATAMIENTO HORMONAL: No
FUM: hace 8 años
NÚMERO DE HIJOS: 3
MAMOGRAFÍA DIGITAL BILATERAL CRÁNEO-CAUDAL Y MEDIO LATERAL OBLÍCUAS Y TÉCNICA DE EKLUND EN INCIDENCIAS CC
Mamas con prótesis de ubicación retroglandular.
Las mamas están compuestas por sectores dispersos de densidad fibroglandular (mamas tipo b).
La cápsula de los implantes se presentas íntegras, sin embargo la del lado izquierdo en la incidencia CC, se observa con una lobulación de su contorno inferior (herniación protésica?).
No se evidencian calcificaciones sospechosas.
Se visualizan calcificaciones puntiformes aisladas en ambas mamas.
Imagen nodular con carácter ganglionar, en la región pectoaxilar derecha.
CONCLUSIÓN:
-  BI-RADS 0 (Según la ACR). Requerirá de estudio complementario.
RECOMENDACIONES:
- SUERIMOS COMPLEMENTAR CON ECOGRAFÍA MAMARIA O RM.